EDAD: 57 años
MOTIVO DEL ESTUDIO: Control
ANTECEDENTES FAMILIARES: Tía(s)
TERAPIA HORMONAL: No
FUM: hace 8 años
HIJOS: 0

MAMOGRAFÍA DIGITAL BILATERAL CRÁNEO-CAUDAL Y MEDIO LATERAL OBLÍCUAS
NO SE OBSERVAN ALTERACIONES CUTÁNEAS. SE OBSERVA PEZÓN UMBILICADO BILATERAL.
LAS MAMAS SE PRESENTAN HETEROGÉNEAMENTE DENSAS QUE PODRÍAN OCULTAR ALGUNOS NÓDULOS PEQUEÑOS (MAMAS TIPO C).
NO SE OBSERVAN CALCIFICACIONES SOSPECHOSAS.
SE VISUALIZAN CALCIFICACIONES VASCULARES INCIPIENTES Y PUNTIFORMES AISLADAS EN AMBAS MAMAS.
IMÁGENES NODULARES CON CARACTERES GANGLIONARES EN AMBAS REGIONES PECTOAXILARES.
SIN CAMBIOS SIGNIFICATIVOS CON RESPECTO A MAMOGRAFÍAS ANTERIORES.
ECOGRAFÍA MAMARIA PREVIA INFORMA ESTUDIO SIN HALLAZGOS PATOLÓGICOS.
CONCLUSIÓN:
- MAMAS CON ÁREAS DENSAS.
- CALCIFICACIONES CON CARACTERES BENIGNOS EN AMBAS MAMAS.
- BI-RADS 2 (Según la ACR).
RECOMENDACIONES:
- SE SUGIERE CORRELACIÓN CON ECOGRAFÍA MAMARIA ACTUALIZADA DEBIDO AL PATRÓN MAMOGRÁFICO Y CONTROL MAMOGRÁFICO ANUAL.